EDAD: 40 años
MOTIVO DEL ESTUDIO: Primer control mamográfico
ANTECEDENTES FAMILIARES: No
TERAPIA HORMONAL: No
FUM: este mes
HIJOS: 3

MAMOGRAFÍA DIGITALIZADA BILATERAL CRÁNEO-CAUDAL Y MEDIO LATERAL OBLÍCUAS
No se observan alteraciones cutáneas ni del pezón.
Las mamas se presentan heterogéneamente densas que podría ocultar algunos nódulos pequeños (ACR tipo c).
En la incidencia CC, región externa, plano anterior-medio de la mama izquierda, llama la atención un área de asimetría, de aspecto nodular, de 25 mm de diámetro, la cual requerirá de evaluación ecográfica complementaria.
No se visualizan calcificaciones sospechosas de malignidad.
Imágenes nodulares con caracteres ganglionares, en ambas regiones pectoaxilares.
No se cuenta con estudios previos para informe comparativo.
IMPRESIÓN DIAGNÓSTICA Y VALORACIÓN:
- Mamas con áreas densas.
- Asimetría nodular en mama izquierda.
- BI-RADS ® 0 (según la ACR). Requerirá de estudio complementario.
RECOMENDACIONES:
- Se sugiere ecografía mamaria para posterior recategorización.